Edad: 41 años
Indicación: Control
Historia familiar: No
Tratamiento hormonal: No
Última menstruación: este mes
Número de hijos: 0
MAMOGRAFÍA DIGITAL BILATERAL CRÁNEO-CAUDAL Y MEDIO LATERAL OBLÍCUAS
NO SE OBSERVAN ALTERACIONES CUTÁNEAS NI DEL MAMELÓN.
LAS MAMAS SE PRESENTAN HETEROGÉNEAMENTE DENSAS QUE PODRÍA OCULTAR ALGUNOS NÓDULOS PEQUEÑOS (MAMAS TIPO C).
EN EL CSE, PLANO ANTERIOR-MEDIO DE LA MAMA DERECHA, IMPRESIONA UN ÁREA DE ASIMETRÍA FOCAL, NO DESCRITA EN MAMOGRAFÍA ANTERIOR DE FECHA 28-06-21.
NO SE OBSERVAN CALCIFICACIONES SOSPECHOSAS.
SE EVIDENCIAN CALCIFICACIONES PUNTIFORMES AISLADAS EN AMBAS MAMAS.
IMÁGENES NODULARES CON CARACTERES GANGLIONARES EN AMBAS REGIONES PECTOAXILARES.
CONCLUSIÓN:
- MAMAS CON ÁREAS DENSAS.
- CALCIFICACIONES CON CARACTERES BENIGNAS EN AMBAS MAMAS.
- ÁREA DE ASIMETRÍA FOCAL EN MAMA DERECHA, LA CUAL COINCIDE CON UBICACIÓN DE IMAGEN NODULAR SÓLIDA, DESCRITA EN ECOGRAFÍA DE FECHA 05-7-21. BI-RADS 3 (Según la ACR).
RECOMENDACIONES:
- SE SUGIERE CORRELACIÓN CON ECOGRAFÍA MAMARIA ACTUALIZADA Y CONTROLES A CORTO PLAZO.